Edad: 45 años
Motivo: Control
Antecedentes familiares: No
Tratamiento hormonal: No
FUM: hace 2 meses
Número de hijos: 3
MAMOGRAFÍA DIGITALIZADA BILATERAL CRÁNEO-CAUDAL Y MEDIO LATERAL OBLÍCUAS
No se observan alteraciones cutáneas ni del pezón.
Las mamas se presentan heterogéneamente densas que podría ocultar algunos nódulos pequeños (mamas tipo c).
En ambas mamas se observan varias imágenes nodulares ovaladas, isodensas, algunas circunscritas y otras de márgenes oscurecidos, las de mayor tamaño y mejor delimitación se ubican en la mama izquierda, visualizándose la mayor en el CSE, plano medio y midiendo 30 mm de diámetro, las cuales, las del lado izquierdo, impresionan aumentadas de tamaño en comparación con mamografía anterior.
No se observan calcificaciones sospechosas.
Se evidencian calcificaciones vasculares incipientes en la mama izquierda.
Imágenes nodulares con caracteres ganglionares en ambas regiones pectoaxilares.
CONCLUSIÓN:
- Mamas con áreas densas.
- Calcificaciones con caracteres benignos en la mama izquierda.
- Opacidades nodulares en ambas mamas, las cuales, según última ecografía mamaria, corresponderían a formaciones quísticas tabicadas.
- Bi-rads 2 (según la ACR).
RECOMENDACIONES:
- Se sugiere correlación con ecografía mamaria actualizada y controles según criterio del médico tratante.